EDAD: 44 años
INDICACIÓN: Control
ANTECEDENTES FAMILIARES: No
TERAPIA HORMONAL: No
FUM: este mes
HIJOS: 2

MAMOGRAFÍA DIGITALIZADA BILATERAL CRÁNEO-CAUDAL Y MEDIO LATERAL OBLÍCUAS
NO SE OBSERVAN ALTERACIONES CUTÁNEAS NI DEL MAMELÓN.
LAS MAMAS SE PRESENTAN HETEROGÉNEAMENTE DENSAS QUE PODRÍA OCULTAR ALGUNOS NÓDULOS PEQUEÑOS, OBSERVÁNDOSE MAYOR CONFLUENCIA ESTROMAL EN AMBAS REGIONES RETROAREOLARES (MAMAS TIPO C).
NO SE OBSERVAN CALCIFICACIONES SOSPECHOSAS.
SE VISUALIZAN CALCIFICACIONES PUNTIFORMES AISLADAS EN AMBAS MAMAS.
IMÁGENES NODULARES CON CARACTERES GANGLIONARES EN LA REGIÓN PECTOAXILAR DERECHA.
SIN CAMBIOS SIGNIFICATIVOS CON RESPECTO A MAMOGRAFÍA ANTERIOR REALIZADA EN FECHA 22-10-20 EN ESTE MISMO SERVICIO.
OBS: EN LA INCIDENCIAS DEL LADO IZQUIERDO SE EVIDENCIAN MÚLTIPLES IMÁGENES DENSAS LINEALES Y PUNTIFORMES, QUE CORRESPONDERÍAN A DEFECTOS ARTEFACTUALES.
CONCLUSIÓN:
- MAMAS CON ÁREAS DENSAS.
- CALCIFICACIONES CON CARACTERES BENIGNOS EN AMBAS MAMAS.
- BI-RADS 2 (Según la ACR).
RECOMENDACIONES:
- SE SUGIERE CORRELACIÓN CON ECOGRAFÍA MAMARIA DEBIDO AL PATRÓN MAMOGRÁFICO.